EDAD: 62 años
MOTIVO DEL ESTUDIO: Control
HISTORIA FAMILIAR: Tía(s)
TRATAMIENTO HORMONAL: No
ÚLTIMA MENSTRUACIÓN: hace 17 años
NÚMERO DE HIJOS: 3

MAMOGRAFÍA DIGITAL BILATERAL CRÁNEO-CAUDAL Y MEDIO LATERAL OBLÍCUAS
NO SE EVIDENCIAN ALTERACIONES CUTÁNEAS NI DEL MAMELÓN.
LAS MAMAS ESTÁN COMPUESTAS POR SECTORES DISPERSOS DE DENSIDAD FIBROGLANDULAR (TIPO B).
NO SE OBSERVAN CALCIFICACIONES SOSPECHOSAS.
SE VISUALIZAN CALCIFICACIONES REDONDEADAS Y PUNTIFORMES DIFUSAS EN AMBAS MAMAS.
IMÁGENES NODULARES CON CARACTERES GANGLIONARES EN AMBAS REGIONES PECTOAXILARES.
SIN CAMBIOS SIGNIFICATIVOS CON RESPECTO A MAMOGRAFÍAS ANTERIORES REALIZADAS EN EL 2019 Y 2020 EN ESTE MISMO SERVICIO.
CONCLUSIÓN:
- CALCIFICACIONES CON CARACTERES BENIGNOS EN AMBAS MAMAS.
- BI-RADS 2 (Según la ACR).
RECOMENDACIONES:
- SE SUGIERE CONTROL MAMOGRÁFICO ANUAL.